EDAD: 47 años
MOTIVO DEL ESTUDIO: Reducción mamaria bilateral
HISTORIA FAMILIAR: Tía(s)
TRATAMIENTO HORMONAL: No
ÚLTIMA MENSTRUACIÓN: el mes pasado
NÚMERO DE HIJOS: 2

MAMOGRAFÍA DIGITALIZADA BILATERAL CRÁNEO-CAUDAL Y MEDIO LATERAL OBLÍCUAS
Las mamas están compuestas por sectores dispersos de densidad fibroglandular (ACR tipo b).
No se visualizan calcificaciones sospechosas de malignidad.
Se evidencian calcificaciones vasculares incipientes en ambas mamas.
Imagen nodular con carácter ganglionar en la región pectoaxilar izquierda.
Sin cambios significativos con respecto a mamografía anterior.
CONCLUSIÓN Y VALORACIÓN:
- Calcificaciones con caracteres benignos en ambas mamas.
- BI-RADS ® 2 (según la ACR).
RECOMENDACIONES:
- Se sugiere control mamográfico anual.